Edad: 54 años
Motivo del estudio: Control
Antecedentes familiares: No
Tratamiento hormonal: No
Última menstruación: hace 4 años
Número de hijos: 0
MAMOGRAFÍA DIGITAL BILATERAL CRÁNEO-CAUDAL Y MEDIO LATERAL OBLÍCUAS
NO SE OBSERVAN ALTERACIONES CUTÁNEAS NI DEL MAMELÓN.
LAS MAMAS SE PRESENTAN HETEROGÉNEAMENTE DENSAS QUE PODRÍAN OCULTAR ALGUNOS NÓDULOS PEQUEÑOS (MAMAS TIPO C).
EN AMBAS MAMAS SE VISUALIZAN ALGUNAS IMÁGENES NODULARES OVALADAS, ISODENSAS Y DE MÁRGENES OSCURECIDOS, QUE MIDEN ENTRE 4 Y 6 MM DE DIÁMETRO MAYOR, UNA DE ELLAS, UBICADA EN LA UNIÓN DE CUADRANTES SUPERIORES, PLANO ANTERIOR DE LA MAMA IZQUIERDA, SE ENCUENTRA ASOCIADA A CALCIFICACIONES GROSERAS, COMPATIBLE CON FIBROADENOMA INVOLUTIVO.
NO SE OBSERVAN CALCIFICACIONES SOSPECHOSAS.
SE EVIDENCIAN CALCIFICACIONES REDONDEADAS AISLADAS EN AMBAS MAMAS.
IMÁGENES NODULARES CON CARACTERES GANGLIONARES EN AMBAS REGIONES PECTOAXILARES.
CONCLUSIÓN:
- MAMAS CON ÁREAS DENSAS.
- IMÁGENES NODULARES DE NATURALEZA A DETERMINAR EN AMBAS MAMAS.
- CALCIFICACIONES CON CARACTERES BENIGNOS EN AMBAS MAMAS.
- BI-RADS 0 (Según la ACR). Requerirá de estudio complementario.
RECOMENDACIONES:
- SE SUGIERE ECOGRAFÍA MAMARIA PARA POSTERIOR RECATEGORIZACIÓN.